Edad: 38 años
Motivo: Control
Antecedentes familiares: No
Terapia hormonal: ACI
Última menstruación: el mes pasado
Número de hijos: 1

MAMOGRAFÍA DIGITALIZADA BILATERAL CRÁNEO-CAUDAL Y MEDIO LATERAL OBLÍCUAS
NO SE OBSERVAN ALTERACIONES CUTÁNEAS NI DEL PEZÓN.
LAS MAMAS SE PRESENTAN HETEROGÉNEAMENTE DENSAS QUE PODRÍA OCULTAR ALGUNOS NÓDULOS PEQUEÑOS (MAMAS TIPO C).
NO SE OBSERVAN CALCIFICACIONES SOSPECHOSAS.
IMAGEN NODULAR CON CARÁCTER GANGLIONAR EN LA REGIÓN PECTOAXILAR IZQUIERDA.
CONCLUSIÓN:
- MAMAS CON ÁREAS DENSAS.
- BI-RADS 1 (Según la ACR).
RECOMENDACIONES:
- SE SUGIERE CORRELACIÓN CON ECOGRAFÍA MAMARIA DEBIDO AL PATRÓN MAMOGRÁFICO.